Edad: 51 años
Indicación: Control
Antecedentes familiares: No
Terapia hormonal: No
Última menstruación: hace más de 1 año
Número de hijos: 2
MAMOGRAFÍA DIGITAL BILATERAL CRÁNEO-CAUDAL Y MEDIO LATERAL OBLÍCUAS
NO SE OBSERVAN ALTERACIONES CUTÁNEAS NI DEL MAMELÓN.
LAS MAMAS ESTÁN COMPUESTAS POR SECTORES DISPERSOS DE DENSIDAD FIBROGLANDULAR (MAMAS TIPO B).
EN EL CSE, PLANO POSTERIOR DE LA MAMA IZQUIERDA, SE VISUALIZAN AL MENOS DOS PEQUEÑAS IMÁGENES NODULARES REDONDEADAS, ISODENSAS, CIRCUNSCRITAS, DE 2 Y 3 MM DE DIÁMETRO, CON CARACTERES DE GANGLIOS LINFÁTICOS INTRAMAMARIOS.
NO SE OBSERVAN CALCIFICACIONES SOSPECHOSAS.
SE EVIDENCIAN CALCIFICACIONES PUNTIFORMES AISLADAS EN AMBAS MAMAS.
IMÁGENES NODULARES CON CARACTERES GANGLIONARES EN AMBAS REGIONES PECTOAXILARES. EN LA REGIÓN PECTOAXILAR DERECHA SE OBSERVA RETRACCIÓN CUTÁNEA, EN PROBALBE RELACIÓN A CAMBIOS POSQUIRÚRGICOS.
SIN CAMBIOS SIGNIFICATIVOS CON RESPECTO A MAMOGRAFÍAS ANTERIORES DEL 2019, 2020 Y 2021.
ECOGRAFÍA MAMARIA REALIZADA EN FECHA 30-09-21 INFORMA ESTUDIO DENTRO DE LOS PARÁMETROS NORMALES.
CONCLUSIÓN:
- IMÁGENES NODULARES CON CARACTERES DE GLI EN MAMA IZQUIERDA.
- CALCIFICACIONES CON CARACTERES BENIGNOS EN AMBAS MAMAS.
- BI-RADS 2 (Según la ACR).
RECOMENDACIONES:
- SE SUGIERE CONTROL MAMOGRÁFICO ANUAL.